Edad: 46 años
Motivo: Control
Antecedentes familiares: No
Tratamiento hormonal: No
FUM: el mes pasado
Número de hijos: 2

MAMOGRAFÍA DIGITAL BILATERAL CRÁNEO-CAUDAL Y MEDIO LATERAL OBLÍCUAS
NO SE OBSERVAN ALTERACIONES CUTÁNEAS.
LAS MAMAS SE PRESENTAN HETEROGÉNEAMENTE DENSAS QUE PODRÍA OCULTAR ALGUNOS NÓDULOS PEQUEÑOS (MAMAS TIPO C).
NO SE OBSERVAN CALCIFICACIONES SOSPECHOSAS.
SE EVIDENCIAN CALCIFICACIONES PUNTIFORMES AISLADAS EN AMBAS MAMAS.
EN AMBAS REGIONES PECTOAXILARES SE OBSERVA ESTROMA MAMARIO, MÁS ACENTUADO DEL LADO DERECHO, COMPATIBLE CON MAMA SUPERNUMERARIA TIPO IV (CLASIFICACIÓN DE KAJAVA).
IMÁGENES NODULARES CON CARACTERES GANGLIONARES EN AMBAS REGIONES PECTOAXILARES.
CONCLUSIÓN:
- MAMAS CON ÁREAS DENSAS.
- CALCIFICACIONES CON CARACTERES BENIGNOS EN AMBAS MAMAS.
- IMAGEN COMPATIBLE CON MAMA AXILAR BILARERAL.
- BI-RADS 2 (Según la ACR).-
RECOMENDACIONES:
- SE SUGIERE ECOGRAFÍA MAMARIA DEBIDO AL PATRÓN MAMOGRÁFICO.